Edad: 54 años
Motivo: Control
Antecedentes familiares: Hermana(s)
Tratamiento hormonal: T4
FUM: hace 9 años
Hijos: 8
MAMOGRAFÍA DIGITAL BILATERAL CRÁNEO-CAUDAL Y MEDIO LATERAL OBLÍCUAS
NO SE OBSERVAN ALTERACIONES CUTÁNEAS NI DEL MAMELÓN.
LAS MAMAS ESTÁN COMPUESTAS POR SECTORES DISPERSOS DE DENSIDAD FIBROGLANDULAR (TIPO B).
NO SE OBSERVAN CALCIFICACIONES SOSPECHOSAS.
SE VISUALIZAN CALCIFICACIONES PUNTIFORMES AISLADAS EN AMBAS MAMAS.
EN REGIÓN PECTOAXILAR DERECHA IMPRESIONA ESTROMA MAMARIO ESCASO, COMPATIBLE CON MAMA SUPERNUMERARIA TIPO IV (CLASIFICACIÓN DE KAJAVA).
IMÁGENES NODULARES CON CARACTERES GANGLIONARES EN AMBAS REGIONES PECTOAXILARES, ALGUNAS PARCIALMENTE VISUALIZADAS.
CONCLUSIÓN:
- CALCIFICACIONES CON CARACTERES BENIGNOS EN AMBAS MAMAS.
- IMAGEN SUGERENTE DE MAMA AXILAR DERECHA.
- BI-RADS 2 (Según la ACR).
RECOMENDACIONES:
- SE SUGIERE CONTROLES HABITUALES.